EDAD: 44 años
INDICACIÓN: Implante mamario bilateral
ANTECEDENTES FAMILIARES: Madre
TRATAMIENTO HORMONAL: No
FUM: hace 6 años
HIJOS: 2

MAMOGRAFÍA DIGITAL BILATERAL CRÁNEO-CAUDAL Y MEDIO LATERAL OBLÍCUAS
Mamas con prótesis de ubicación retropectoral.
Las mamas están compuestas por sectores dispersos de densidad fibroglandular (mamas tipo b).
Los implantes se presentan íntegros, sin deformaciones ni desplazamientos.
No se evidencian calcificaciones sospechosas.
Se visualizan calcificaciones puntiformes aisladas en ambas mamas.
Imágenes nodulares con caracteres ganglionares en ambas regiones pectoaxilares.
Sin cambios significativos con respecto a mamografías anteriores realizadas en el 2018 y 2020 en este mismo servicio.
CONCLUSIÓN:
-   MAMAS CON PROTESIS.
-   CALCIFICACIONES CON CARACTERES BENIGNOS EN AMBAS MAMAS.
-  BI-RADS 2 (Según la ACR).
RECOMENDACIONES:
- SUERIMOS CORRELACIÓN CON ECOGRAFÍA MAMARIA Y CONTROL MAMOGRÁFICO ANUAL.